Edad: 79 años
Motivo del estudio: Control
Historia familiar: No
Tratamiento hormonal: No
FUM: hace 25 años
Hijos: 1

MAMOGRAFÍA DIGITALIZADA BILATERAL CRÁNEO-CAUDAL Y MEDIO LATERAL OBLÍCUAS
No se observan alteraciones cutáneas ni del pezón.
Las mamas están compuestas por sectores dispersos de densidad fibroglandular (mamas tipo b).
En la unión de cuadrantes, plano medio de ambas mamas, se visualizan dos imágenes nodulares ovaladas, isodensas, circunscritas, la del lado derecho, más pequeña, de 5 mm y la del lado izquierdo, de mayor tamaño, mide 15 mm de diámetro mayor.
No se observan calcificaciones sospechosas.
Se evidencian calcificaciones vasculares y ductales en ambas mamas.
Imágenes nodulares con caracteres ganglionares en ambas regiones pectoaxilares.
CONCLUSIÓN:
- Imágenes nodulares de naturaleza a determinar en ambas mamas.
- Calcificaciones con caracteres benignos en ambas mamas.
- BI-RADS ® 0 (según la ACR). Requerirá de estudio complementario.
RECOMENDACIONES:
- Se sugiere ecografía mamaria para posterior recategorización.